Edad: 61 años
Indicación: Secreción blanquecina por pezón izquierdo desde hace un año
Antecedentes familiares: Tía(s)
Terapia hormonal: No
Última menstruación: hace 11 años
Hijos: 2
MAMOGRAFÍA DIGITALIZADA BILATERAL CRÁNEO-CAUDAL Y MEDIO LATERAL OBLÍCUAS
No se observan alteraciones cutáneas ni del pezón.
Las mamas están compuestas por sectores dispersos de densidad fibroglandular (ACR tipo b).
No se visualizan calcificaciones sospechosas de malignidad.
Se evidencian calcificaciones puntiformes aisladas en ambas mamas.
Las regiones pectoaxilares abarcadas se presentan libres.
No se cuenta con mamografía previa para informe comparativo.
Ecografías mamarias anteriores informan mamas ecográficamente normales.
CONCLUSIÓN:
- Calcificaciones con caracteres benignos en ambas mamas.
- BI-RADS ® 2 (según la ACR).
RECOMENDACIONES:
- Se sugiere control anual.